Edad: 43 años
Motivo: Control
Historia familiar: Abuela(s)
Tratamiento hormonal: Antic
FUM: hace 2 meses
Número de hijos: 0
MAMOGRAFÍA DIGITALIZADA BILATERAL CRÁNEO-CAUDAL Y MEDIO LATERAL OBLÍCUAS
No se observan alteraciones cutáneas ni del pezón.
Las mamas son muy densas, lo que disminuye la sensibilidad mamográfica (ACR tipo d).
En ambas mamas impresionan algunas áreas de asimetrías, de aspecto nodular, no descritas en mamografía anterior, y las cuales requerirán de evaluación complementaria.
Se evidencian calcificaciones redondeadas aisladas en ambas mamas.
No se visualizan calcificaciones sospechosas de malignidad.
Imágenes nodulares con caracteres ganglionares en ambas regiones pectoaxilares.
CONCLUSIÓN Y VALORACIÓN:
- Mamas densas.
- Asimetrías nodulares bilaterales.
- Calcificaciones con caracteres benignos en ambas mamas.
- BI-RADS ® 0 (según la ACR).
RECOMENDACIONES:
- Se sugiere correlación con ecografía mamaria para posterior recategorización.